Edad: 49 años
Motivo del estudio: Control
Historia familiar: No
Tratamiento hormonal: No
FUM: hace 1 año
Número de hijos: 2

MAMOGRAFÍA DIGITAL BILATERAL CRÁNEO-CAUDAL Y MEDIO LATERAL OBLÍCUAS
NO SE OBSERVAN ALTERACIONES CUTÁNEAS NI DEL MAMELÓN.
LAS MAMAS ESTÁN COMPUESTAS POR SECTORES DISPERSOS DE DENSIDAD FIBROGLANDULAR (MAMAS TIPO B).
NO SE OBSERVAN CALCIFICACIONES SOSPECHOSAS.
SE VISUALIZAN CALCIFICACIONES PUNTIFORMES AISLADAS EN AMBAS MAMAS.
IMÁGENES NODULARES CON CARACTERES GANGLIONARES EN AMBAS REGIONES PECTOAXILARES.
EN ESTUDIO ACTUAL NO DELIMITAMOS IMAGEN NODULAR EN MAMA DERECHA, DESCRITO EN MAMOGRAFÍA ANTERIOR REALIZADA EL 08-10-19 EN ESTE MISMO SERVICIO.
CONCLUSIÓN:
- CALCIFICACIONES CON CARACTERES BENIGNOS EN AMBAS MAMAS.
- BI-RADS 2 (Según la ACR).
RECOMENDACIONES:
- SE SUGIERE CORRELACIÓN CON ECOGRAFÍA MAMARIA Y CONTROL MAMOGRÁFICO ANUAL.